Edad: 58 años
Motivo del estudio: Nódulos en mama izquierda
Historia familiar: No
Tratamiento hormonal: T4
FUM: hace 8 años
Hijos: 0

MAMOGRAFÍA DIGITALIZADA BILATERAL CRÁNEO-CAUDAL Y MEDIO LATERAL OBLÍCUAS
No se observan alteraciones cutáneas ni del pezón.
Las mamas se presentan heterogéneamente densas que podría ocultar algunos nódulos pequeños (ACR tipo c).
En el CSE, plano medio de la mama izquierda, se visualizan al menos dos imágenes nodulares ovaladas, isodensas, circunscritas, de 6 y 7 mm de diámetro mayor, ya descritas en mamografía del 2021.
Se evidencian calcificaciones puntiformes aisladas en ambas mamas.
No se visualizan calcificaciones sospechosas de malignidad.
Imágenes nodulares con caracteres ganglionares en ambas regiones pectoaxilares.
CONCLUSIÓN Y VALORACIÓN:
- Mamas con áreas densas.
- Imágenes nodulares en mama izquierda, las cuales, según última ecografía mamaria con la que contamos, corresponderían a formaciones quísticas.
- Calcificaciones con caracteres benignos en ambas mamas.
- En confrontación mamográfica y ecográfica, corresponde a BI-RADS ® 2 (según la ACR).
RECOMENDACIONES:
- Se sugiere correlación con ecografía mamaria actualizada y control mamográfico anual.